Edad: 47 años
Motivo del estudio: Mastalgia izquierda – Primer control mamográfico
Antecedentes familiares: No
Terapia hormonal: No
FUM: hace 10 años
Hijos: 0

MAMOGRAFÍA DIGITAL BILATERAL CRÁNEO-CAUDAL Y MEDIO LATERAL OBLÍCUAS
NO SE OBSERVAN ALTERACIONES CUTÁNEAS NI DEL MAMELÓN.
LAS MAMAS SE PRESENTAN HETEROGÉNEAMENTE DENSAS QUE PODRÍAN OCULTAR ALGUNOS NÓDULOS PEQUEÑOS (MAMAS TIPO C).
EN LA UNIÓN DE CUADRANTES EXTERNOS, PLANO MEDIO DE LA MAMA IZQUIERDA, SE VISUALIZA UNA IMAGEN NODULAR OVALADA, ISODENSA Y DE MÁRGENES OSCURECIDOS, DE 7 MM DE DIÁMETRO MAYOR.
NO SE OBSERVAN CALCIFICACIONES SOSPECHOSAS.
SE EVIDENCIAN CALCIFICACIONES PUNTIFORMES AISLADAS EN AMBAS MAMAS.
IMÁGENES NODULARES CON CARACTERES GANGLIONARES EN AMBAS REGIONES PECTOAXILARES.
CONCLUSIÓN:
- MAMAS CON ÁREAS DENSAS.
- IMAGEN NODULAR DE NATURALEZA A DETERMINAR EN MAMA IZQUIERDA.
- CALCIFICACIONES CON CARACTERES BENIGNOS EN AMBAS MAMAS.
- BI-RADS 0 (Según la ACR). Requerirá de estudio complementario.
RECOMENDACIONES:
- SE SUGIERE ECOGRAFÍA MAMARIA PARA POSTERIOR RECATEGORIZACIÓN.